EDAD: 62 años
MOTIVO: Control
HISTORIA FAMILIAR: No
TRATAMIENTO HORMONAL: No
FUM: hace 10 años
NÚMERO DE HIJOS: 5
MAMOGRAFÍA DIGITAL BILATERAL CRÁNEO-CAUDAL Y MEDIO LATERAL OBLÍCUAS
NO SE OBSERVAN ALTERACIONES CUTÁNEAS NI DEL PEZÓN.
LAS MAMAS SE PRESENTAN HETEROGÉNEAMENTE DENSAS QUE PODRÍA OCULTAR ALGUNOS NÓDULOS PEQUEÑOS (MAMAS TIPO C).
EN AMBAS MAMAS SE VISUALIZAN ALGUNAS OPACIDADES NODULARES OVALADAS, ISODENSAS Y DE MÁRGENES OSCURECIDOS, QUE MIDEN ENTRE 4 Y 8 MM DE DIÁMETRO MAYOR.
NO SE OBSERVAN CALCIFICACIONES SOSPECHOSAS.
SE EVIDENCIAN CALCIFICACIONES REDONDEADAS AISLADAS EN AMBAS MAMAS Y UNA ANULAR EN LA MAMA DERECHA.
IMÁGENES NODULARES CON CARACTERES GANGLIONARES EN AMBAS REGIONES PECTOAXILARES.
SIN CAMBIOS SIGNIFICATIVOS CON RESPECTO A MAMOGRAFÍA ANTERIOR.
CONCLUSIÓN:
- MAMAS CON ÁREAS DENSAS.
- OPACIDADES NODULARES DE NATURALEZA A DETERMINAR EN AMBAS MAMAS.
- CALCIFICACIONES CON CARACTERES BENIGNOS EN AMBAS MAMAS.
- BI-RADS 0 (Según la ACR). Requerirá de estudio complementario.
RECOMENDACIONES:
- SE SUGIERE ECOGRAFÍA MAMARIA PARA POSTERIOR RECATEGORIZACIÓN.